Edad: 54 años
Indicación: Control
Antecedentes familiares: No
Tratamiento hormonal: No
FUM: hace 15 años
Hijos: 2
MAMOGRAFÍA DIGITAL BILATERAL CRÁNEO-CAUDAL Y MEDIO LATERAL OBLÍCUAS
NO SE OBSERVAN ALTERACIONES CUTÁNEAS NI DEL MAMELÓN.
LAS MAMAS ESTÁN COMPUESTAS POR TEJIDO ADIPOSO CASI EN SU TOTALIDAD, OBERVÁNDOSE RESTOS DE TEJIDO GLANDULAR EN AMBAS REGIONES RETROAREOLARES (MAMAS TIPO A).
NO SE OBSERVAN CALCIFICACIONES SOSPECHOSAS.
SE EVIDENCIAN CALCIFICACIONES PUNTIFORMES AISLADAS EN AMBAS MAMAS.
IMAGEN NODULAR CON CARÁCTER GANGLIONAR, EN LA REGIÓN PECTOAXILAR IZQUIERDA.
CONCLUSIÓN:
- CALCIFICACIONES CON CARACTERES BENIGNOS EN AMBAS MAMAS.
- BI-RADS 2 (Según la ACR).
RECOMENDACIONES:
- SE SUGIERE CONTROL MAMOGRÁFICO ANUAL.